Edad: 50 años
Indicación: Control
Antecedentes familiares: No
Terapia hormonal: No
Última menstruación: hace más de 1 año
Número de hijos: 2
MAMOGRAFÍA DIGITALIZADA BILATERAL CRÁNEO-CAUDAL Y MEDIO LATERAL OBLÍCUAS
No se observan alteraciones cutáneas ni del pezón.
Las mamas se presentan heterogéneamente densas que podría ocultar algunos nódulos pequeños (ACR tipo c).
En ambas mamas impresionan algunas áreas de asimetrías, de aspecto nodular, ya delimitadas en mamografía anterior y las cuales requerirán de evaluación complementaria.
Se evidencian calcificaciones vasculares incipientes y redondeadas aisladas en ambas mamas.
No se visualizan calcificaciones sospechosas de malignidad.
Imágenes nodulares visualizados parcialmente, con caracteres ganglionares, en ambas regiones pectoaxilares.
CONCLUSIÓN Y VALORACIÓN:
- Mamas con áreas densas.
- Asimetrías nodulares en ambas mamas.
- Calcificaciones con caracteres benignos en ambas mamas.
- BI-RADS ® 0 (según la ACR).
RECOMENDACIONES:
- Se sugiere correlación con ecografía mamaria para posterior recategorización.